EDAD: 42 años
MOTIVO DEL ESTUDIO: Control
HISTORIA FAMILIAR: No
TERAPIA HORMONAL: No
ÚLTIMA MENSTRUACIÓN: este mes
HIJOS: 0

MAMOGRAFÍA DIGITAL BILATERAL CRÁNEO-CAUDAL Y MEDIO LATERAL OBLÍCUAS
NO SE OBSERVAN ALTERACIONES CUTÁNEAS NI DEL MAMELÓN.-
ESTROMA MAMARIO HETEROGÉNEAMENTE DENSO QUE PODRÍA OCULTAR ALGUNOS NÓDULOS PEQUEÑOS (MAMAS TIPO C).-
EN EL CSE, PLANO MEDIO DE LA MAMA DERECHA, SE VISUALIZA UNA IMAGEN NODULAR OVALADA, ISODENSA, CIRCUNSCRITA, 5 MM DE DIÁMETRO MAYOR, CARACTERES DE GANGLIO LINFÁTICO INTRAMAMARIO.-
NO SE EVIDENCIAN CALCIFICACIONES SOSPECHOSAS.-
SE EVIDENCIAN CALCIFICACIONES PUNTIFORMES AISLADAS EN AMBAS MAMAS.-
IMÁGENES NODULARES CON CARACTERES GANGLIONARES EN LA REGIÓN PECTOAXILAR DERECHA.-
CONCLUSIÓN:
- MAMAS CON ÁREAS DENSAS.-
- IMAGEN NODULAR CON CARÁCTER DE GLI EN MAMA DERECHA.-
- CALCIFICACIONES CON CARACTERES BENIGNOS EN AMBAS MAMAS.-
- BI-RADS 2 (Según la ACR).-
RECOMENDACIONES:
- SE SUGIERE CORRELACIÓN CON ECOGRAFÍA MAMARIA DEBIDO AL PATRÓN MAMOGRÁFICO.